EDAD: 72 años
INDICACIÓN: Control
ANTECEDENTES FAMILIARES: No
TERAPIA HORMONAL: No
FUM: hace 37 años
HIJOS: 3

MAMOGRAFÍA DIGITAL BILATERAL CRÁNEO-CAUDAL Y MEDIO LATERAL OBLÍCUAS
NO SE OBSERVAN ALTERACIONES CUTÁNEAS NI DEL MAMELÓN.
LAS MAMAS ESTÁN COMPUESTAS POR TEJIDO ADIPOSO CASI EN SU TOTALIDAD (MAMAS TIPO A).
EN EL CSE, PLANO POSTERIOR DE LA MAMA DERECHA, SE VISUALIZA UNA IMAGEN NODULAR OVALADA, ISODENSA, CIRCUNSCRITA, DE 5 MM DE DIÁMETRO MAYOR, CON CARACTERES DE GANGLIO LINFÁTICO INTRAMAMARIO.
NO SE OBSERVAN CALCIFICACIONES SOSPECHOSAS.
SE EVIDENCIAN CALCIFICACIONES VASCULARES INCIPIENTES EN AMBAS MAMAS.
LAS REGIONES PECTOAXILARES ABARCADAS SE PRESENTAN LIBRES.
SIN CAMBIOS SIGNIFICATIVOS CON RESPECTO A MAMOGRAFÍAS ANTERIORES REALIZADAS EN EL 2018, 2019, 2020 y 2021 EN ESTE MISMO SERVICIO.
CONCLUSIÓN:
- IMAGEN NODULAR CON CARÁCTER DE GLI EN MAMA DERECHA.
- CALCIFICACIONES CON CARACTERES BENIGNOS EN AMBAS MAMAS.
- BI-RADS 2 (Según la ACR).
RECOMENDACIONES:
- SE SUGIERE CONTROL MAMOGRÁFICO ANUAL.